Edad: 53 años
Motivo: Control
Antecedentes familiares: Hermana(s)
Tratamiento hormonal: No
Última menstruación: hace 2 años
Hijos: 2
MAMOGRAFÍA DIGITALIZADA BILATERAL CRÁNEO-CAUDAL Y MEDIO LATERAL OBLÍCUAS
No se observan alteraciones cutáneas ni del pezón.
Las mamas están compuestas por sectores dispersos de densidad fibroglandular (ACR tipo b).
En la región retroareolar de la mama derecha, se visualiza una opacidad nodular, ovalada, isodensa y de margen oscurecido, de 6 mm de diámetro mayor, ya delimitada en mamografía anterior.
Se evidencian calcificaciones vasculares incipientes en ambas mamas.
No se visualizan calcificaciones sospechosas de malignidad.
Imágenes nodulares con caracteres ganglionares en ambas regiones pectoaxilares.
Última ecografía mamaria con la que contamos informa mamas ecográficamente normales.
CONCLUSIÓN Y VALORACIÓN:
- Opacidad nodular retroareolar derecha, sin traducción ecográfica.
- Calcificaciones con caracteres benignos en ambas mamas.
- BI-RADS ® 2 (según la ACR).
RECOMENDACIONES:
- Se sugiere correlación con ecografía mamaria actualizada y control mamográfico anual.